Edad: 43 años
Motivo del estudio: Paciente refiere cirugía de mama derecha por nódulo
Historia familiar: Tía(s)
Tratamiento hormonal: No
FUM: este mes
Número de hijos: 2
MAMOGRAFÍA DIGITALIZADA BILATERAL CRÁNEO-CAUDAL Y MEDIO LATERAL OBLÍCUAS
NO SE OBSERVAN ALTERACIONES CUTÁNEAS NI DEL PEZÓN.
LAS MAMAS SE PRESENTAN HETEROGÉNEAMENTE DENSAS QUE PODRÍA OCULTAR ALGUNOS NÓDULOS PEQUEÑOS (MAMAS TIPO C).
NO SE OBSERVAN CALCIFICACIONES SOSPECHOSAS.
SE VISUALIZAN CALCIFICACIONES REDONDEADAS AISLADAS EN AMBAS MAMAS.
IMAGEN NODULAR VISUALIZADO PARCIALMENE, EN LA REGIÓN PECTOAXILAR IZQUIERDA.
CONCLUSIÓN:
- MAMAS CON ÁREAS DENSAS.
- CALCIFICACIONES CON CARACTERES BENIGNOS EN AMBAS MAMAS.
- BI-RADS 1 (Según la ACR).
RECOMENDACIONES:
- SE SUGIERE CORRELACIÓN CON ECOGRAFÍA MAMARIA DEBIDO AL PATRÓN MAMOGRÁFICO.